Edad: 43 años
Motivo del estudio: Control
Historia familiar: No
Terapia hormonal: No
FUM: hace 14 años
Hijos: 2
MAMOGRAFÍA DIGITALIZADA BILATERAL CRÁNEO-CAUDAL Y MEDIO LATERAL OBLÍCUAS
No se observan alteraciones cutáneas ni del pezón.
Las mamas se presentan heterogéneamente densas que podría ocultar algunos nódulos pequeños (ACR tipo c).
En ambas mamas impresionan algunas opacidades nodulares ovaladas, isodensas y de márgenes oscurecidos, la de mejor delimitación se ubica en el CSE, plano medio de la mama derecha.
No se visualizan calcificaciones sospechosas de malignidad.
Imágenes nodulares con caracteres ganglionares, en la región pectoaxilar derecha.
No se cuenta con estudios previos para informe comparativo.
CONCLUSIÓN Y VALORACIÓN:
- Mamas con áreas densas.
- Opacidades nodulares, de naturaleza a determinar, en ambas mamas.
- BI-RADS ® 0 (según la ACR). Requerirá de estudio complementario.
RECOMENDACIONES:
- Se sugiere correlación con ecografía mamaria para posterior recategorización.